Edad: 53 años
Indicación: Primer control mamográfico
Antecedentes familiares: No
Terapia hormonal: No
FUM: hace 1 año
Número de hijos: 6

MAMOGRAFÍA DIGITALIZADA BILATERAL CRÁNEO-CAUDAL Y MEDIO LATERAL OBLÍCUAS
No se observan alteraciones cutáneas ni del pezón.
Las mamas se presentan heterogéneamente densas que podría ocultar algunos nódulos pequeños (mamas tipo c).
En la incidencia MLO, región superior, plano posterior de la mama derecha, se visualiza una imagen nodular ovalada, isodensa, circunscrita, de 10 mm de diámetro mayor (¿ganglio linfático intramamario?).
No se observan calcificaciones sospechosas.
Se evidencian calcificaciones vasculares incipientes en ambas mamas.
Imágenes nodulares con caracteres ganglionares en ambas regiones pectoaxilares.
CONCLUSIÓN:
- Mamas con áreas densas.
- Imagen nodular de naturaleza a determinar en la mama derecha.
- Calcificaciones con caracteres benignos en ambas mamas.
- Bi-rads 0 (según la ACR). Requerirá de estudio complementario.
RECOMENDACIONES:
- Se sugiere ecografía mamaria para posterior recategorización.